Edad: 55 años
Motivo: Control
Historia familiar: No
Terapia hormonal: No
Última menstruación: hace 4 años
Hijos: 6
MAMOGRAFÍA DIGITALIZADA BILATERAL CRÁNEO-CAUDAL Y MEDIO LATERAL OBLÍCUAS
NO SE OBSERVAN ALTERACIONES CUTÁNEAS NI DEL PEZÓN.
LAS MAMAS ESTÁN COMPUESTAS POR SECTORES DISPERSOS DE DENSIDAD FIBROGLANDULAR (MAMAS TIPO B).
NO SE OBSERVAN CALCIFICACIONES SOSPECHOSAS.
SE VISUALIZAN CALCIFICACIONES PUNTIFORMES AISLADAS EN AMBAS MAMAS.
IMAGEN NODULAR CON CARÁCTER GANGLIONAR EN LA REGIÓN PECTOAXILAR DERECHA.
EN ESTUDIO ACTUAL IMPRESIONA UNA LIGERA DISMINUCIÓN DE LA DENSIDAD MAMARIA EN RELACIÓN A MAMOGRAFÍAS ANTERIORES REALIZADAS EN EL 2018 Y 2021.
ECOGRAFÍA MAMARIA PRACTICADA EN LA FECHA DE HOY INFORMA ESTUDIO DENTRO DE LOS PARÁMETROS NORMALES.
CONCLUSIÓN:
- CALCIFICACIONES CON CARACTERES BENIGOS EN AMBAS MAMAS.
- BI-RADS 2 (Según la ACR).
RECOMENDACIONES:
- SE SUGIERE CONTROL MAMOGRÁFICO ANUAL.